EDAD: 66 años
MOTIVO DEL ESTUDIO: Control
HISTORIA FAMILIAR: Prima(s)
TRATAMIENTO HORMONAL: No
ÚLTIMA MENSTRUACIÓN: hace 20 años
HIJOS: 9

MAMOGRAFÍA DIGITAL BILATERAL CRÁNEO-CAUDAL Y MEDIO LATERAL OBLÍCUAS
No se observan alteraciones cutáneas ni del pezón.
Las mamas están compuestas por tejido adiposo casi en su totalidad (ACR tipo a).
No se logra apreciar nódulos, asimetrías ni distorsión de la arquitectura parenquimatosa.
No se visualizan calcificaciones sospechosas de malignidad.
Se evidencian calcificaciones vasculares y anulares aisladas en ambas mamas.
Imágenes nodulares con caracteres ganglionares en ambas regiones pectoaxilares.
No se cuenta con estudios previos para informe comparativo.
IMPRESIÓN DIAGNÓSTICA Y VALORACIÓN:
- Calcificaciones con caracteres benignos en ambas mamas.
- BI-RADS ® 2 (según la ACR).
RECOMENDACIONES:
- Se sugiere control mamográfico anual.